Edad: 57 años
Motivo del estudio: Control
Antecedentes familiares: No
Terapia hormonal: No
Última menstruación: hace 5 años
Hijos: 2

MAMOGRAFÍA DIGITAL BILATERAL CRÁNEO-CAUDAL Y MEDIO LATERAL OBLÍCUAS
No se observan alteraciones cutáneas ni del pezón.
Las mamas se presentan heterogéneamente densas y con patrón micronodular (mamas tipo c).
No se observan calcificaciones sospechosas.
Se visualizan calcificaciones redondeadas aisladas en ambas mamas.
Imágenes nodulares con caracteres ganglionares en ambas regiones pectoaxilares.
Sin cambios significativos con respecto a mamografía anterior.
CONCLUSIÓN:
- Mamas con áreas densas y patrón micronodular.
- Calcificaciones con caracteres benignos en ambas mamas.
- Bi-rads 2 (según la ACR).
RECOMENDACIONES:
- Se sugiere correlación con ecografía mamaria debido al patrón mamográfico y control mamográfico anual.